Edad: 52 años
Motivo: Control
Historia familiar: Prima(s)
Terapia hormonal: No
Última menstruación: hace 7 años
Hijos: 0
MAMOGRAFÍA DIGITALIZADA BILATERAL CRÁNEO-CAUDAL Y MEDIO LATERAL OBLÍCUAS
No se observan alteraciones cutáneas ni del pezón.
Las mamas están compuestas por sectores dispersos de densidad fibroglandular (ACR tipo b).
Mama derecha: En el CII, plano medio, llama la atención una opacidad nodular, ovalada, isodensa, circunscrita, ya delimitada en mamografía anterior y la cual no presenta cambios significativos. En el CSE, plano posterior, se observa otra imagen nodular de similares características, pero más pequeña, de 3 mm de diámetro mayor, con caracteres de ganglio linfático intramamario. En la región retroareolar, impresiona un área de asimetría focal, la cual requerirá de evaluación complementaria.
Mama izquierda: No se logra apreciar nódulos, asimetrías ni distorsión de la arquitectura parenquimatosa.
Se evidencian calcificaciones vasculares incipientes en ambas mamas.
No se visualizan calcificaciones sospechosas de malignidad.
Imágenes nodulares con caracteres ganglionares, en ambas regiones pectoaxilares.
Ecografía mamaria con la que contamos informa mamas ecográficamente normales.
CONCLUSIÓN Y VALORACIÓN:
- Opacidad nodular y área de asimetría focal en mama derecha, sin traducción ecográfica.
- Imagen nodular con carácter de GLI en mama derecha.
- Calcificaciones con caracteres benignos en ambas mamas.
- BI-RADS ® 2 (según la ACR).
RECOMENDACIONES:
- Se sugiere correlación con ecografía mamaria actualizada y control mamográfico anual.